Edad: 40 años
Motivo: Mamas con prótesis - Control
Historia familiar: No
Tratamiento hormonal: No
FUM: este mes
Número de hijos: 0
MAMOGRAFÍA DIGITAL BILATERAL CRÁNEO-CAUDAL Y MEDIO LATERAL OBLÍCUAS Y TÉCNICA DE EKLUND
Mamas con prótesis de ubicación retroglandular.
Las mamas se presentan densas, lo que disminuye la sensibilidad mamográfica (tipo d).
Los implantes se presentan íntegros, sin deformaciones ni desplazamientos.
No se observan calcificaciones sospechosas.
Se visualizan calcificaciones puntiformes aisladas en ambas mamas.
Imágenes nodulares con caracteres ganglionares en ambas regiones pectoaxilares.
CONCLUSIÓN:
-   MAMAS CON PROTESIS.
-   MAMAS DENSAS.
-   CALCIFICACIONES CON CARACTERES BENIGNOS EN AMBAS MAMAS.
-  BI-RADS 2 (Según la ACR).
RECOMENDACIONES:
- SE SUGIERE CORRELACIÓN CON ECOGRAFÍA MAMARIA Y CONTROLES SEGÚN CRITERIO DEL MÉDICO TRATANTE.